Edad: 49 años
Motivo: Control
Antecedentes familiares: No
Terapia hormonal: T4
Última menstruación: este mes
Hijos: 2
MAMOGRAFÍA DIGITALIZADA BILATERAL CRÁNEO-CAUDAL Y MEDIO LATERAL OBLÍCUAS
No se observan alteraciones cutáneas ni del pezón.
Las mamas se presentan heterogéneamente densas que podría ocultar algunos nódulos pequeños, observándose mayor confluencia estromal en ambas regiones retroareolares (ACR tipo c).
En ambas mamas impresionan algunas áreas de asimetrías, de aspecto nodular, ya delimitadas en mamografía anterior.
Se evidencian calcificaciones puntiformes aisladas en ambas mamas y una redondeada en la mama derecha.
No se visualizan calcificaciones sospechosas de malignidad.
Imágenes nodulares con caracteres ganglionares en ambas regiones pectoaxilares.
CONCLUSIÓN Y VALORACIÓN:
- Mamas con áreas densas.
- Asimetrías nodulares en ambas mamas.
- Calcificaciones con caracteres benignos en ambas mamas.
- BI-RADS ® 2 (según la ACR).
RECOMENDACIONES:
- Se sugiere correlación con ecografía mamaria y control mamográfico anual.